Edad: 39 años
Motivo: Primer control mamográfico
Historia familiar: No
Terapia hormonal: No
Última menstruación: este mes
Número de hijos: 4
MAMOGRAFÍA DIGITALIZADA BILATERAL CRÁNEO-CAUDAL Y MEDIO LATERAL OBLÍCUAS
No se observan alteraciones cutáneas ni del pezón.
Las mamas están compuestas por sectores dispersos de densidad fibroglandular (ACR tipo b).
En el CSE, plano medio de la mama izquierda, impresiona una opacidad nodular ovalada, isodensa y de márgenes oscurecidos, de 8 mm de diámetro mayor.
No se visualizan calcificaciones sospechosas de malignidad.
Imágenes nodulares con caracteres ganglionares en la región pectoaxilar izquierda.
No se cuenta con estudios previos para informe comparativo.
CONCLUSIÓN:
- Opacidad nodular de naturaleza a determinar en la mama izquierda.
- BI-RADS ® 0 (según la ACR). Requerirá de estudio complementario.
RECOMENDACIONES:
- Se sugiere ecografía mamaria para posterior recategorización.